Edad: 59 años
Indicación: Control
Historia familiar: Hermana(s)
Terapia hormonal: T4
FUM: hace 12 años
Hijos: 4
MAMOGRAFÍA DIGITAL BILATERAL CRÁNEO-CAUDAL Y MEDIO LATERAL OBLÍCUAS
NO SE OBSERVAN ALTERACIONES CUTÁNEAS NI DEL MAMELÓN.
LAS MAMAS ESTÁN COMPUESTAS POR SECTORES DISPERSOS DE DENSIDAD FIBROGLANDULAR (MAMAS TIPO B).
EN EL CSE, PLANO MEDIO DE LA MAMA DERECHA, IMPRESIONA UN ÁREA DE ASIMETRÍA FOCAL, YA VISUALIZADA EN ESTUDIO ANTERIOR, Y LA CUAL REQUERIRÁ DE EVALUACIÓN COMPLEMENTARIA.
EN AMBAS MAMAS IMPRESIONAN ALGUNAS OPACIDADES NODULARES OVALADAS, ISODENSAS Y DE MPARGENES OSCURECIDOS, QUE MIDEN ENTRE 3 Y 6 MM DE DIÁMETRO MAYOR.
NO SE OBSERVAN CALCIFICACIONES SOSPECHOSAS.
SE EVIDENCIAN CALCIFICACIONES PUNTIFORMES AISLADAS EN AMBAS MAMAS.
IMÁGENES NODULARES CON CARACTERES GANGLIONARES EN AMBAS REGIONES PECTOAXILARES.
SIN CAMBIOS SIGNIFICATIVOS CON RESPECTO A MAMOGRAFÍA ANTERIOR REALIZADA EN FECHA 01-02-18 EN ESTE MISMO SERVICIO.
CONCLUSIÓN:
- ÁREA DE ASIMETRÍA FOCAL EN MAMA DERECHA.
- OPACIDADES NODULARES DE NATURALEZA A DETERMINAR EN AMBAS MAMAS.
- CALCIFICACIONES CON CARACTERES BENIGNOS EN AMBAS MAMAS.
- BI-RADS 0 (Según la ACR). Requerirá de imágenes adicionales.
RECOMENDACIONES:
- SE SUGIERE ECOGRAFÍA MAMARIA E INCIDENCIAS CON COMPRESIÓN FOCALIZADA DE LA MAMA DERECHA PARA POSTERIOR RECATEGORIZACIÓN.